EDAD: 58 años
MOTIVO DEL ESTUDIO: Control
HISTORIA FAMILIAR: Hija
TRATAMIENTO HORMONAL: No
FUM: hace 7 años
NÚMERO DE HIJOS: 4

MAMOGRAFÍA DIGITAL BILATERAL CRÁNEO-CAUDAL Y MEDIO LATERAL OBLÍCUAS
NO SE OBSERVAN ALTERACIONES CUTÁNEAS NI DEL MAMELÓN.
LAS MAMAS ESTÁN COMPUESTAS POR SECTORES DISPERSOS DE DENSIDAD FIBROGLANDULAR (TIPO B).
NO SE OBSERVAN CALCIFICACIONES SOSPECHOSAS.
SE VISUALIZAN CALCIFICACIONES PUNTIFORMES AISLADAS EN AMBAS MAMAS.
IMÁGENES NODULARES VISUALIZADOS PARCIALMENTE, CON CARACTERES GANGLIONARES, EN AMBAS REGIONES PECTOAXILARES.
CONCLUSIÓN:
- CALCIFICACIONES CON CARACTERES BENIGNOS EN AMBAS MAMAS.
- BI-RADS 2 (Según la ACR).
RECOMENDACIONES:
- SE SUGIERE CORRELACIÓN CON ECOGRAFÍA MAMARIA Y CONTROL ANUAL.